EDAD: 62 años
MOTIVO: Control
HISTORIA FAMILIAR: No
TRATAMIENTO HORMONAL: No
ÚLTIMA MENSTRUACIÓN: hace 10 años
HIJOS: 0
MAMOGRAFÍA DIGITAL BILATERAL CRÁNEO-CAUDAL Y MEDIO LATERAL OBLÍCUAS
NO SE OBSERVAN ALTERACIONES CUTÁNEAS NI DEL PEZÓN.
LAS MAMAS SE PRESENTAN HETEROGÉNEAMENTE DENSAS QUE PODRÍA OCULTAR ALGUNOS NÓDULOS PEQUEÑOS, OBSERVÁNDOSE MAYOR CONFLUENCIA ESTROMAL EN AMBAS REGIONES RETROAREOLARES (TIPO C).
EN EL CSE, PLANO MEDIO DE LA MAMA DERECHA, IMPRESIONA UN ÁREA DE ASIMETRÍA FOCAL, YA VISUALIZADA EN MAMOGRAFÍA ANTERIOR Y LA CUAL REQUERIRÁ DE EVALUACIÓN COMPLEMENTARIA.
EN EL CSE, PLANO POSTERIOR, TAMBIÉN DE LA MAMA DERECHA, SE VISUALIZAN DOS PEQUEÑAS IMÁGENES NODULARES REDONDEADAS, ISODENSAS, CIRCUNSCRITAS, DE 3 Y 4 MM DE DIÁMETRO, CON CARACTERES DE GANGLIOS LINFÁTICOS INTRAMAMARIOS.
NO SE OBSERVAN CALCIFICACIONES SOSPECHOSAS.
SE EVIDENCIAN CALCIFICACIONES VASCULARES INCIPIENTES Y PUNTIFORMES AISLADAS EN AMBAS MAMAS.
IMÁGENES NODULARES CON CARACTERES GANGLIONARES EN AMBAS REGIONES PECTOAXILARES.
CONCLUSIÓN:
- MAMAS CON ÁREAS DENSAS.
- ÁREA DE ASIMETRÍA FOCAL EN MAMA DERECHA.
- IMÁGENES NODULARES CON CARACTERES DE GLI EN MAMA DERECHA.
- CALCIFICACIONES CON CARACTERES BENIGNOS EN AMBAS MAMAS.
- BI-RADS 0 (Según la ACR). Requerirá de estudio complementario.
RECOMENDACIONES:
- SE SUGIERE ECOGRAFÍA MAMARIA PARA POSTERIOR RECATEGORIZACIÓN.